Edad: 75 años
Motivo del estudio: Mastalgia izquierda - Control
Antecedentes familiares: No
Terapia hormonal: T4
FUM: hace 25 años
Hijos: 1

MAMOGRAFÍA DIGITAL BILATERAL CRÁNEO-CAUDAL Y MEDIO LATERAL OBLÍCUAS
NO SE OBSERVAN ALTERACIONES CUTÁNEAS NI DEL MAMELÓN.
LAS MAMAS ESTÁN COMPUESTAS POR SECTORES DISPERSOS DE DENSIDAD FIBROGLANDULAR (MAMAS TIPO B).
NO SE OBSERVAN CALCIFICACIONES SOSPECHOSAS.
SE VISUALIZAN CALCIFICACIONES PUNTIFORMES AISLADAS EN AMBAS MAMAS Y UNA ANULAR EN LA MAMA IZQUIERDA.
IMÁGENES NODULARES CON CARACTERES GANGLIONARES EN LA REGIÓN PECTOAXILAR IZQUIERDA.
SIN CAMBIOS SIGNIFICATIVOS CON RESPECTO A MAMOGRAFÍA ANTERIOR REALIZADA EN FECHA 27-04-17 EN ESTE MISMO SERVICIO.
CONCLUSIÓN:
- CALCIFICACIONES CON CARACTERES BENIGNOS EN AMBAS MAMAS.
- BI-RADS 2 (Según la ACR).
RECOMENDACIONES:
- SE SUGIERE CORRELACIÓN CON ECOGRAFÍA MAMARIA Y CONTROL MAMOGRÁFICO ANUAL.